EDAD: 39 años
MOTIVO: Primer control mamográfico
ANTECEDENTES FAMILIARES: No
TRATAMIENTO HORMONAL: ACO
ÚLTIMA MENSTRUACIÓN: este mes

MAMOGRAFÍA DIGITALIZADA BILATERAL CRÁNEO-CAUDAL Y MEDIO LATERAL OBLÍCUAS
No se observan alteraciones cutáneas ni del pezón.
Las mamas se presentan heterogéneamente densas que podría ocultar algunos nódulos pequeños (mamas tipo c).
No se observan calcificaciones sospechosas.
Imágenes nodulares con caracteres ganglionares en ambas regiones pectoaxilares.
CONCLUSIÓN:
- Mamas con áreas densas.
- Bi-rads 1 (según la ACR).
RECOMENDACIONES:
- Se sugiere correlación con ecografía mamaria debido al patrón mamográfico.